Edad: 55 años
Indicación: Control
Antecedentes familiares: No
Terapia hormonal: No
Última menstruación: hace 11 años
Hijos: 2
MAMOGRAFÍA DIGITAL BILATERAL CRÁNEO-CAUDAL Y MEDIO LATERAL OBLÍCUAS
LAS MAMAS SE PRESENTAN HETEROGÉNEAMENTE DENSAS QUE PODRÍA OCULTAR ALGUNOS NÓDULOS PEQUEÑOS (MAMAS TIPO C).-
EN EL CSE, PLANO POSTERIOR DE AMBAS MAMAS, SE VISUALIZAN AL MENOS TRES IMÁGENES NODULARES OVALADAS, ISODENSAS, CIRCUNSCRITAS, DOS DEL LADO DERECHO QUE MIDEN 3 Y 5 MM DE DIÁMETRO, Y UNO DEL LADO IZQUIERDO, DE 3 MM DE DIÁMETRO MAYOR, CON CARACTERES DE GANGLIOS LINFÁTICOS INTRAMAMARIOS.-
NO SE OBSERVAN  CALCIFICACIONES SOSPECHOSAS.-
SE EVIENCIAN CALCIFICACIONES VASCULARES INCIPIENTES Y PUNTIFORMES AISLADAS EN AMBAS MAMAS Y UNA REDONDEADA EN LA MAMA IZQUIERDA.-
IMÁGENES NODULARES CON CARACTERES GANGLIONARES EN LA REGIÓN PECTOAXILAR DERECHA.-
SIN CAMBIOS SIGNIFICATIVOS CON RESPECTO A MAMOGRAFÍA ANTERIOR DE FECHA 10-07-19.-
CONCLUSIÓN:
- MAMAS CON ÁREAS DENSAS.-
- IMÁGENES NODULARES CON CARACTERES DE GLI EN AMBAS MAMAS.-
- CALCIFICACIONES CON CARACTERES BENIGNOS EN AMBAS MAMAS.-
- BI-RADS 2 (Según la ACR).-
RECOMENDACIONES:
- SE SUGIERE CORRELACIÓN CON ECOGRAFÍA MAMARIA DEBIDO AL PATRÓN MAMOGRÁFICO.-